EDAD: 49 años
INDICACIÓN: Control
ANTECEDENTES FAMILIARES: No
TRATAMIENTO HORMONAL: No
ÚLTIMA MENSTRUACIÓN: el mes pasado
HIJOS: 2

MAMOGRAFÍA DIGITALIZADA BILATERAL CRÁNEO-CAUDAL Y MEDIO LATERAL OBLÍCUAS
No se observan alteraciones cutáneas ni del pezón.
Las mamas se presentan heterogéneamente densas que podría ocultar algunos nódulos pequeños (ACR tipo c).
En ambas incidencias CC, impresionan algunas áreas de asimetrías, de aspecto nodular, las cuales requerirán de evaluación complementaria.
Se evidencian calcificaciones vasculares incipientes y puntiformes aisladas en ambas mamas.
No se visualizan calcificaciones sospechosas de malignidad.
Imágenes nodulares con caracteres ganglionares en ambas regiones pectoaxilares.
No se cuenta con estudios previos para informe comparativo.
CONCLUSIÓN Y VALORACIÓN:
- Mamas con áreas densas.
- Asimetrías nodulares bilaterales.
- Calcificaciones con caracteres benignos en ambas mamas.
- BI-RADS ® 0 (según la ACR). Requerirá de estudio complementario.
RECOMENDACIONES:
- Se sugiere correlación con ecografía mamaria para posterior recategorización.